Edad: 49 años
Motivo del estudio: Control
Historia familiar: No
Terapia hormonal: No
Última menstruación: hace 2 meses
MAMOGRAFÍA DIGITALIZADA BILATERAL CRÁNEO-CAUDAL Y MEDIO LATERAL OBLÍCUAS
No se observan alteraciones cutáneas ni del pezón.
Las mamas están compuestas por sectores dispersos de densidad fibroglandular (ACR tipo b).
En la unión de cuadrantes externos, plano medio de la mama izquierda, impresiona una pequeña imagen nodular ovalada, isodensa circunscrita, de 5 mm de diámetro mayor, con caracteres de ganglio linfático intramamario.
Se evidencian calcificaciones puntiformes aisladas en ambas mamas.
No se visualizan calcificaciones sospechosas de malignidad.
Imagen nodular con carácter ganglionar, en la región pectoaxilar izquierda.
No se cuenta con estudios previos para informe comparativo.
CONCLUSIÓN Y VALORACIÓN:
- Imagen nodular con carácter de GLI en la mama izquierda.
- Calcificaciones con caracteres benignos en ambas mamas.
- BI-RADS ® 2 (según la ACR).
RECOMENDACIONES:
- Se sugiere control anual.